EDAD: 42 años
MOTIVO: Nódulo palpable en mama izquierda – Primer control mamográfico
HISTORIA FAMILIAR: No
TRATAMIENTO HORMONAL: No
ÚLTIMA MENSTRUACIÓN: este mes
NÚMERO DE HIJOS: 1
MAMOGRAFÍA DIGITALIZADA BILATERAL CRÁNEO-CAUDAL Y MEDIO LATERAL OBLÍCUAS
No se observan alteraciones cutáneas ni del pezón.
Las mamas se presentan heterogéneamente densas que podría ocultar algunos nódulos pequeños, observándose mayor confluencia estromal en ambas regiones retroareolares (ACR tipo c).
En ambas mamas impresionan áreas de asimetrías, de aspecto nodular, las cuales requerirán de evaluación complementaria.
Se evidencian calcificaciones redondeadas y puntiformes aisladas en la mama derecha y de distribución regional en el CSE de la mama izquierda.
Imágenes nodulares visualizados parcialmente, en la región pectoaxilar derecha.
No se cuenta con mamografía anterior para informe comparativo.
CONCLUSIÓN Y VALORACIÓN:
- Mamas con áreas densas.
- Asimetrías nodulares bilaterales.
- Calcificaciones en ambas mamas, las del lado izquierdo a controlar.
Ecografía mamaria con la que contamos informa imágenes pseudoquísticas simples en la mama izquierda.
- BI-RADS ® 2 (según la ACR).
RECOMENDACIONES:
- Se sugiere correlación con ecografía mamaria actualizada debido al patrón mamográfico y al antecedente de la paciente.